EDAD: 44 años
MOTIVO: Mama con prótesis - Control
HISTORIA FAMILIAR: Tía(s)
TERAPIA HORMONAL: T4
FUM: este mes
NÚMERO DE HIJOS: 2

MAMOGRAFÍA DIGITALIZADA BILATERAL CRÁNEO-CAUDAL Y MEDIO LATERAL OBLÍCUAS
Mamas de ubicación retroglandular.
Las mamas se presentan heterogéneamente densas que podría ocultar algunos nódulos pequeños (mamas tipo c).
Los implantes se presentan íntegros, sin deformaciones ni desplazamientos.
No se observan calcificaciones sospechosas.
Se evidencian calcificaciones redondeadas aisladas en ambas mamas.
Imágenes nodulares visualizados parcialmente, con caracteres ganglionares, en la región pectoaxilar derecha.
CONCLUSIÓN:
- Mamas con prótesis.
- Mamas con áreas densas.
- BI-RADS ® 2 (según la ACR).
RECOMENDACIONES:
- Se sugiere correlación con ecografía mamaria.